Edad: 63 años
Motivo: Control
Antecedentes familiares: No
Tratamiento hormonal: No
FUM: hace 16 años
Hijos: 8
MAMOGRAFÍA DIGITALIZADA BILATERAL CRÁNEO-CAUDAL Y MEDIO LATERAL OBLÍCUAS
No se observan alteraciones cutáneas ni del pezón.
Las mamas están compuestas por tejido adiposo casi en su totalidad (ACR tipo a).
En la incidencia MLO, abarcando la región superior y pectoaxilar izquierda, llama la atención una imagen nodular ovalada, hiperdensa, circunscrita, de 36 mm de diámetro mayor.
Se evidencian calcificaciones vasculares incipientes en ambas mamas.
No se visualizan calcificaciones sospechosas de malignidad.
Imágenes nodulares con caracteres ganglionares, en ambas regiones pectoaxilares.
No se cuenta con estudios previos para informe comparativo.
CONCLUSIÓN Y VALORACIÓN:
- Imagen nodular de etiología a determinar en la región pectoaxilar izquierda.
- Calcificaciones con caracteres benignos en ambas mamas.
- BI-RADS ® 0 (según la ACR). Requerirá de estudio complementario.
RECOMENDACIONES:
- Se sugiere ecografía mamaria para posterior recategorización.